EDAD: 41 años
INDICACIÓN: Primer control mamográfico
HISTORIA FAMILIAR: No
TRATAMIENTO HORMONAL: No
FUM: el mes pasado
HIJOS: 0

MAMOGRAFÍA DIGITALIZADA BILATERAL CRÁNEO-CAUDAL Y MEDIO LATERAL OBLÍCUAS
No se observan alteraciones cutáneas ni del pezón.
Las mamas se presentan heterogéneamente densas en ambas regiones retroareolares, que podrían ocultar algunos nódulos pequeños, el resto de las dos mamas se compone de sectores dispersos de densidad fibroglandular (ACR tipo c).
No se visualizan calcificaciones sospechosas de malignidad.
Las regiones pectoaxilares abarcadas se presentan libres.
No se cuenta con estudios anteriores para informe comparativo.
CONCLUSIÓN Y VALORACIÓN:
- Mamas con áreas densas.
- BI-RADS ® 1 (según la ACR).
RECOMENDACIONES:
- Se sugiere correlación con ecografía mamaria debido al patrón mamográfico.